Edad: 44 años
Motivo: Primer control
Antecedentes familiares: No
Terapia hormonal: No
Hijos: 4
MAMOGRAFÍA DIGITAL BILATERAL CRÁNEO-CAUDAL Y MEDIO LATERAL OBLÍCUAS
NO SE OBSERVAN ALTERACIONES CUTÁNEAS NI DEL MAMELÓN.-
LAS MAMAS SE PRESENTAN HETEROGÉNEAMENTE DENSAS, QUE PODRÍA OCULTAR ALGUNOS NÓDULOS PEQUEÑOS (MAMAS TIPO C).-
NO SE OBSERVAN  CALCIFICACIONES SOSPECHOSAS.-
LAS REGIONES PECTOAXILARES ABARCADAS SE PRESENTAN LIBRES.-
CONCLUSIÓN:
- MAMAS CON ÁREAS DENSAS.-
- BI-RADS 1 (Según la ACR).-
RECOMENDACIONES:
- SE SUGIERE CORRELACIÓN CON ECOGRAFÍA MAMARIA DEBIDO AL PATRÓN MAMOGRÁFICO.-